EDAD: 40 años
INDICACIÓN: Mamas con prótesis - Control
HISTORIA FAMILIAR: No
TRATAMIENTO HORMONAL: No
ÚLTIMA MENSTRUACIÓN: este mes
HIJOS: 1

MAMOGRAFÍA DIGITAL BILATERAL CRÁNEO-CAUDAL Y MEDIO LATERAL OBLÍCUAS E INCIDENCIAS DE EKLUND
Mamas con prótesis de ubicación retroglandular.
Las mamas se presentan heterogéneamente densas que podría ocultar algunos nódulos pequeños (mamas tipo c).-
La cápsula de los implantes se observan íntegras, sin deformaciones ni desplazamientos.
No se observan calcificaciones sospechosas.
Imágenes nodulares visualizadas parcialmente, con caracteres ganglionares, en la región pectoaxilar derecha.
CONCLUSIÓN:
-   MAMAS CON PROTESIS.
-  BI-RADS 2 (Según la ACR).
RECOMENDACIONES:
- SE SUGIERE CORRELACIÓN CON ECOGRAFÍA MAMARIA Y CONTROLES SEGÚN CRITERIO DEL MÉDICO TRATANTE.